Edad: 61 años
Indicación: Control
Antecedentes familiares: No
Tratamiento hormonal: No
FUM: hace 11 años
Número de hijos: 3

MAMOGRAFÍA DIGITALIZADA BILATERAL CRÁNEO-CAUDAL Y MEDIO LATERAL OBLÍCUAS
No se observan alteraciones cutáneas ni del pezón.
Las mamas están compuestas por sectores dispersos de densidad fibroglandular (ACR tipo b).
Se evidencian algunas calcificaciones anulares, con caracteres de quistes oleosos, en ambas mamas.
Se observan calcificaciones vasculares incipientes en ambas mamas.
No se visualizan calcificaciones sospechosas de malignidad.
Imágenes nodulares con caracteres ganglionares, en ambas regiones pectoaxilares.
Sin cambios significativos con respecto a mamografía anterior.
CONCLUSIÓN Y VALORACIÓN:
- Calcificaciones con caracteres benignos en ambas mamas.
- BI-RADS ® 2 (según la ACR).
RECOMENDACIONES:
- Se sugiere control mamográfico anual.